Edad: 49 años
Motivo: Control
Historia familiar: No
Terapia hormonal: T4
Última menstruación: este mes
Número de hijos: 3
MAMOGRAFÍA DIGITALIZADA BILATERAL CRÁNEO-CAUDAL Y MEDIO LATERAL OBLÍCUAS
No se observan alteraciones cutáneas ni del pezón.
Las mamas están compuestas por sectores dispersos de densidad fibroglandular (ACR tipo b).
En el CSE, plano medio de la mama derecha, impresiona un área de asimetría focal, la cual podría corresponder a una superposición estromal y requerirá de evaluación complementaria.
No se visualizan calcificaciones sospechosas.
Imágenes nodulares con caracteres ganglionares en la región pectoaxilar derecha.
CONCLUSIÓN:
- Área de asimetría focal en mama derecha, la cual, según ecografía mamaria previa, correspondería a ubicación de formación nodular quística simple.
- BI-RADS ® 2 (según la ACR).
RECOMENDACIONES:
- Se sugiere control anual.